Edad: 51 años
Motivo del estudio: Control
Antecedentes familiares: No
Tratamiento hormonal: T4
FUM: este mes
Hijos: 2
MAMOGRAFÍA DIGITAL BILATERAL CRÁNEO-CAUDAL Y MEDIO LATERAL OBLÍCUAS
NO SE OBSERVAN ALTERACIONES CUTÁNEAS NI DEL MAMELÓN.
LAS MAMAS ESTÁN COMPUESTAS POR TEJIDO ADIPOSO CASI EN SU TOTALIDAD (TIPO A).
NO SE OBSERVAN CALCIFICACIONES SOSPECHOSAS.
SE VISUALIZAN CALCIFICACIONES VASCULARES INCIPIENTES Y PUNTIFORMES AISLADAS EN AMBAS MAMAS.
EN AMBAS REGIONES PECTOAXILAR IMPRESIONA ESTROMA MAMARIO, COMPATIBLE CON MAMA SUPERNUMERARIA TIPO IV (CLASIFICACIÓN DE KAJAVA).
IMAGEN NODULAR VISUALIZADO PARCIALMENTE, CON CARÁCTER GANGLIONAR, EN LA REGIÓN PECTOAXILAR IZQUIERDA.
CONCLUSIÓN:
- CALCIFICACIONES CON CARACTERES BENIGNOS EN AMBAS MAMAS.
- IMAGEN SUGERENTE DE MAMA AXILAR BILATERAL.
- BI-RADS 2 (Según la ACR).
RECOMENDACIONES:
- SE SUGIERE CONTROL MAMOGRÁFICO ANUAL.